Edad: 51 años
Motivo: Mastectomía derecha por Cancer en noviembre del 2021
Historia familiar: No
Tratamiento hormonal: No
FUM: hace 2 años
Número de hijos: 2

MAMOGRAFÍA DIGITALIZADA IZQUIERDA CRÁNEO-CAUDAL, MEDIO LATERAL OBLÍCUA Y LATERAL ESTRICTA
No se observan alteraciones cutáneas ni del pezón.
La mama está compuesta por sectores dispersos de densidad fibroglandular (ACR tipo b).
Se evidencian calcificaciones puntiformes aisladas.
No se visualizan calcificaciones sospechosas de malignidad.
La región pectoaxilar abarcada se presenta libre.
Sin cambios significativos con respecto a mamografía anterior.
Ecografía mamaria previa informa mama de ecoestructura conservada.
CONCLUSIÓN:
- Calcificaciones con caracteres benignos.
- BI-RADS ® 2 (según la ACR).
RECOMENDACIONES:
- Se sugiere control anual.